Edad: 40 años
Motivo del estudio: Mamas con prótesis - Control
Historia familiar: No
Tratamiento hormonal: No
FUM: este mes
Número de hijos: 0

MAMOGRAFÍA DIGITALIZADA BILATERAL CRÁNEO-CAUDAL Y MEDIO LATERAL OBLÍCUAS Y TÉCNICA DE EKLUND
Mamas con prótesis de ubicación retroglandular.
Las mamas están compuestas por sectores dispersos de densidad fibroglandular (tipo b).
Los implantes se presentan íntegros, sin deformaciones ni desplazamientos.
No se observan calcificaciones sospechosas.
Se visualizan calcificaciones puntiformes aisladas en ambas mamas.
Imagen nodular visualizado parcialmente, con carácter ganglionar, en la región pectoaxilar izquierda.
Sin cambios significativos con respecto a mamografía anterior.
CONCLUSIÓN:
-   MAMAS CON PROTESIS.
-   CALCIFICACIONES CON CARACTERES BENIGNOS EN AMBAS MAMAS.
-  BI-RADS 2 (Según la ACR).
RECOMENDACIONES:
- SUEGERIMOS COMPLEMENTAR EL ESTUDIO CON ECOGRAFÍA MAMARIA.